Edad: 41 años
Motivo del estudio: Neurofibromatosis
Antecedentes familiares: No
Terapia hormonal: ACI
Última menstruación: hace más de 1 año
Hijos: 1

MAMOGRAFÍA DIGITALIZADA BILATERAL CRÁNEO-CAUDAL Y MEDIO LATERAL OBLÍCUAS
No se observan alteraciones cutáneas ni del pezón.
Las mamas se presentan heterogéneamente densas que podría ocultar algunos nódulos pequeños (ACR tipo c).
En ambas mamas se visualizan algunas opacidades nodulares de baja densidad, a correlacionar con antecedente (paciente con neurofibromatosis).
No se evidencian calcificaciones sospechosas de malignidad.
Imagen nodular con carácter ganglionar, en la región pectoaxilar izquierda.
No se cuenta con estudios previos para informe comparativo.
CONCLUSIÓN Y VALORACIÓN:
- Mamas con áreas densas.
- BI-RADS ® 1 (según la ACR).
RECOMENDACIONES:
- Se sugiere correlación con ecografía mamaria debido al patrón mamográfico.